Edad: 63 años
Motivo del estudio: Cirugía conservadora de mama izquierda por Cancer hace un año
Historia familiar: No
Tratamiento hormonal: No
Última menstruación: hace 13 años
Número de hijos: 4
MAMOGRAFÍA DIGITALIZADA BILATERAL CRÁNEO-CAUDAL Y MEDIO LATERAL OBLÍCUAS
Las mamas están compuestas por sectores dispersos de densidad fibroglandular (tipo b).
En la unión de cuadrantes de la mama izquierda, se visualiza retracción y engrosamiento cutáneo, asociado a distorsión de la arquitectura parenquimatosa, a correlacionar con antecedente quirúrgico. Adyacente al mismo, en el campo medio, impresiona un área de asimetría focal, de aspecto irregular, la cual requerirá de evaluación complementaria.
En el CSE, plano posterior de la mama izquierda, se observa una imagen nodular ovalada, isodensa, circunscrita, de 5 mm de diámetro mayor, con caracteres de ganglio linfático intramamario.
Se evidencian calcificaciones vasculares incipientes y redondeadas aisladas en ambas mamas.
Imágenes nodulares con caracteres ganglionares, en la región pectoaxilar derecha.
CONCLUSIÓN:
- Área de distorsión parenquimatosa en mama izquierda, en probable relación a cambios posquirúrgicos.
- Área de asimetría focal de aspecto irregular en mama izquierda.
- Imagen con carácter de GLI en la mama derecha.
- Calcificaciones con caracteres benignos en ambas mamas.
- Bi-rads 0 (según la ACR). Requerirá de estudio complementario.
RECOMENDACIONES:
- Se sugiere ecografía mamaria y/o RM según criterio del médico tratante.